Edad: 42 años
Indicación: Control
Historia familiar: Prima(s)
Tratamiento hormonal: No
Última menstruación: este mes
Número de hijos: 1
MAMOGRAFÍA DIGITALIZADA BILATERAL CRÁNEO-CAUDAL Y MEDIO LATERAL OBLÍCUAS
No se observan alteraciones cutáneas ni del pezón.
Las mamas están compuestas por tejido adiposo casi en su totalidad (ACR tipo a).
No se logra apreciar formaciones nodulares, asimetrías ni áreas de distorsión parenquimatosa.
No se visualizan calcificaciones sospechosas de malignidad.
Imágenes nodulares visualizados parcialmente, con caracteres ganglionares, en la región pectoaxilar derecha.
Sin cambios significativos con respecto a mamografía anterior.
CONCLUSIÓN Y VALORACIÓN:
- Mamografía dentro de los parámetros normales para la edad de la paciente.
- BI-RADS ® 1 (según la ACR).
RECOMENDACIONES:
- Se sugiere control mamográfico anual.